EDAD: 44 años
MOTIVO: Nódulos en ambas mamas – Punción de nódulo en mama izquierda.
HISTORIA FAMILIAR: No
TRATAMIENTO HORMONAL: No
FUM: este mes
NÚMERO DE HIJOS: 0

MAMOGRAFÍA DIGITAL BILATERAL CRÁNEO-CAUDAL Y MEDIO LATERAL OBLÍCUAS
NO SE OBSERVAN ALTERACIONES CUTÁNEAS NI DEL MAMELÓN.
LAS MAMAS SON MUY DENSAS, LO QUE DISMINUYE LA SENSIBILIDAD MAMOGRÁFICA (MAMAS TIPO D).
EN AMBAS MAMAS IMPRESIONAN ALGUNAS OPACIDADES NODULARES OVALADAS, ISODENSAS Y DE MÁRGENES OSCURECIDOS, QUE MIDEN ENTRE 5 Y 10 MM DE DIÁMETRO MAYOR.
NO SE OBSERVAN CALCIFICACIONES SOSPECHOSAS.
SE VISUALIZAN CALCIFICACIONES PUNTIFORMES AISLADAS EN AMBAS MAMAS.
LAS REGIONES PECTOAXILARES ABARCADAS SE PRESENTAN LIBRES.
EN ESTUDIO ACTUAL NO DELIMITAMOS ÁREA DE ASIMETRÍA EN MAMA IZQUIERDA, DESCRITA EN MAMOGRAFÍA ANTERIOR REALIZADA EL 05-02-21.
CONCLUSIÓN:
- MAMAS DENSAS.
- OPACIDADES NODULARES EN AMBAS MAMAS.
- CALCIFICACIONES CON CARACTERES BENIGNOS EN AMBAS MAMAS.
ECOGRAFÍA MAMARIA REALIZADA EN FECHA 26-12-19 INFORMA FORMACIONES QUÍSTICAS EN AMBAS MAMAS Y MICROQUISTES AGRUPADOS EN MAMA IZQUIERDA.
BI-RADS 2 (Según la ACR).
RECOMENDACIONES:
- SE SUGIERE CORRELACIÓN CON ECOGRAFÍA MAMARIA ACTUALIZADA Y CONTROLES SEGÚN CRITERIO DEL MÉDICO TRATANTE.